EDAD: 56 años
MOTIVO DEL ESTUDIO: Nódulos en mama derecha
ANTECEDENTES FAMILIARES: No
TRATAMIENTO HORMONAL: No
FUM: hace 3 años
NÚMERO DE HIJOS: 2
MAMOGRAFÍA DIGITALIZADA BILATERAL CRÁNEO-CAUDAL Y MEDIO LATERAL OBLÍCUAS
No se observan alteraciones cutáneas ni del pezón.
Las mamas están compuestas por sectores dispersos de densidad fibroglandular (ACR tipo b).
En la mama derecha, impresionan al menos tres opacidades nodulares ovaladas e isodensas, dos de ellas en la unión de cuadrantes superiores, una en el plano medio, circunscrita, de 10 mm y la otra, en el plano anterior, de márgenes oscurecidos, de 9 mm de diámetro mayor y la más pequeña, en la unión de cuadrantes, plano medio, de 6 mm de diámetro mayor, ya delimitadas en mamografía anterior y las cuales no presentan cambios significativos.
Se evidencian calcificaciones redondeadas, difusas en la mama derecha, y aisladas, en la mama izquierda.
No se visualizan calcificaciones sospechosas de malignidad.
Imágenes nodulares con caracteres ganglionares, en ambas regiones pectoaxilares.
CONCLUSIÓN Y VALORACIÓN:
- Opacidades nodulares en la mama derecha, las cuales, según ecografía mamaria previa, corresponderían a formaciones nodulares sólidas.
- Calcificaciones con caracteres benignos en ambas mamas.
- En confrontación mamográfica y ecográfica corresponde a BI-RADS ® 3 (según la ACR).
RECOMENDACIONES:
- Se sugiere control semestral.